EDAD: 37 años
MOTIVO: Primer control
ANTECEDENTES FAMILIARES: No
TRATAMIENTO HORMONAL: ACI
ÚLTIMA MENSTRUACIÓN: el mes pasado
HIJOS: 1

MAMOGRAFÍA DIGITAL BILATERAL CRÁNEO-CAUDAL Y MEDIO LATERAL OBLÍCUAS
NO SE OBSERVAN ALTERACIONES CUTÁNEAS NI DEL MAMELÓN.-
LAS MAMAS SE PRESENTAN HETEROGÉNEAMENTE DENSAS QUE PODRÍA OCULTAR ALGUNOS NÓDULOS PEQUEÑOS (MAMAS TIPO C).-
NO SE OBSERVAN  CALCIFICACIONES SOSPECHOSAS.-
IMÁGENES NODULARES CON CARACTERES GANGLIONARES EN AMBAS REGIONES PECTOAXILARES.-
CONCLUSIÓN:
- MAMAS CON ÁREAS DENSAS.-
- BI-RADS 1 (Según la ACR).-
RECOMENDACIONES:
- SE SUGIERE CORRELACIÒN CON ECOGRAFÍA MAMARIA DEBIDO AL PATRÓN MAMOGRÁFICO.-